Edad: 61 años
Motivo del estudio: Control
Antecedentes familiares: Madre
Tratamiento hormonal: No
Última menstruación: hace 23 años
Hijos: 2

MAMOGRAFÍA DIGITALIZADA BILATERAL CRÁNEO-CAUDAL Y MEDIO LATERAL OBLÍCUAS
No se observan alteraciones cutáneas ni del pezón.
Las mamas están compuestas por sectores dispersos de densidad fibroglandular (mamas tipo b).
En el CII, plano medio de la mama derecha, impresiona un área de asimetría focal, la cual requerirá de evaluación complementaria.
No se observan calcificaciones sospechosas.
Se visualizan calcificaciones vasculares incipientes en ambas mamas.
Imágenes nodulares con caracteres ganglionares en ambas regiones pectoaxilares.
CONCLUSIÓN:
- Área de asimetría focal en la mama derecha.
- Calcificaciones con caracteres benignos en ambas mamas.
- BI-RADS ® 0 (según la ACR). Requerirá de estudio complementario.
RECOMENDACIONES:
- Se sugiere ecografía mamaria para posterior recategorización.